EDAD: 49 años
MOTIVO: Control
ANTECEDENTES FAMILIARES: No
TRATAMIENTO HORMONAL: No
ÚLTIMA MENSTRUACIÓN: hace 3 meses
HIJOS: 1
MAMOGRAFÍA DIGITAL BILATERAL CRÁNEO-CAUDAL Y MEDIO LATERAL OBLÍCUAS
NO SE OBSERVAN ALTERACIONES CUTÁNEAS. IMPRESIONA PEZÓN UMBILICADO DERECHO.
LAS MAMAS SE PRESENTAN HETEROGÉNEAMENTE DENSAS QUE PODRÍA OCULTAR ALGUNOS NÓDULOS PEQUEÑOS (MAMAS TIPO C).
NO SE OBSERVAN CALCIFICACIONES SOSPECHOSAS.
SE VISUALIZAN CALCIFICACIONES PUNTIFORMES AISLADAS EN AMBAS MAMAS.
IMAGEN NODULAR CON CARÁCTER GANGLIONAR EN LA REGIÓN PECTOAXILAR IZQUIERDA.
CONCLUSIÓN:
- MAMAS CON ÁREAS DENSAS.
- CALCIFICACIONES CON CARACTERES BENIGNOS EN AMBAS MAMAS.
- BI-RADS 2 (Según la ACR).
RECOMENDACIONES:
- SE SUGIERE CORRELACIÓN CON ECOGRAFÍA MAMARIA DEBIDO AL PATRÓN MAMOGRÁFICO.